Edad: 61 años
Indicación: Control
Antecedentes familiares: No
Terapia hormonal: No
Última menstruación: hace 14 años
Hijos: 3
MAMOGRAFÍA DIGITALIZADA BILATERAL CRÁNEO-CAUDAL Y MEDIO LATERAL OBLÍCUAS
NO SE OBSERVAN ALTERACIONES CUTÁNEAS NI DEL PEZÓN.
LAS MAMAS ESTÁN COMPUESTAS POR TEJIDO ADIPOSO CASI EN SU TOTALIDAD (MAMAS TIPO A).
EN LA UNIÓN DE CUADRANTES EXTERNOS, PLANO MEDIO DE LA MAMA DERECHA, SE VISUALIZA UNA PEQUEÑA IMAGEN NODULAR OVALADA, ISODENSA, CIRCUNSCRITA, DE 5 MM DE DIÁMETRO MAYOR.
NO SE OBSERVAN CALCIFICACIONES SOSPECHOSAS.
SE EVIDENCIAN CALCIFICACIONES PUNTIFORMES AISLADAS EN AMBAS MAMAS.
IMAGEN NODULAR VISUALIZADO PARCIALMENTE, CON CARÁCTER GANGLIONAR, EN LA REGIÓN PECTOAXILAR DERECHA.
CONCLUSIÓN:
- IMAGEN NODULAR DE NATURALEZA A DETERMINAR EN MAMA DERECHA.
- CALCIFICACIONES CON CARACTERES BENIGNOS EN AMBAS MAMAS.
- BI-RADS 0 (Según la ACR). Requerirá de estudio complementario.
RECOMENDACIONES:
- SE SUGIERE CORRELACIÓN CON ECOGRAFÍA MAMARIA PARA POSTERIOR RECATEGORIZACIÓN.